EDAD: 64 años
MOTIVO: Control
ANTECEDENTES FAMILIARES: No
TRATAMIENTO HORMONAL: No
ÚLTIMA MENSTRUACIÓN: hace 24 años
NÚMERO DE HIJOS: 2

MAMOGRAFÍA DIGITAL BILATERAL CRÁNEO-CAUDAL Y MEDIO LATERAL OBLÍCUAS
NO SE OBSERVAN ALTERACIONES CUTÁNEAS NI DEL PEZÓN.
LAS MAMAS SE PRESENTAN HETEROGÉNEAMENTE DENSAS QUE PODRÍA OCULTAR ALGUNOS NÓDULOS PEQUEÑOS (MAMAS TIPO C).
NO SE OBSERVAN CALCIFICACIONES SOSPECHOSAS.
SE VISUALIZAN CALCIFICACIONES VASCULARES INCIPIENTES Y REDONDEADAS AISLADAS EN AMBAS MAMAS Y UNA ANULAR EN LA MAMA IZQUIERDA.
IMÁGENES NODULARES CON CARACTERES GANGLIONARES EN AMBAS REGIONES PECTOAXILARES, ALGUNOS PARCIALMENTE VISUALIZADOS.
SIN CAMBIOS SIGNIFICATIVOS CON RESPECTO A MAMOGRAFÍA ANTERIOR.
CONCLUSIÓN:
- MAMAS CON ÁREAS DENSAS.
- CALCIFICACIONES CON CARACTERES BENIGNOS EN AMBAS MAMAS.
ECOGRAFÍA MAMARIA PREVIA INFORMA QUISTES SIMPLES EN AMBAS MAMAS.
- BI-RADS 2 (Según la ACR).
RECOMENDACIONES:
- SE SUGIERE CORRELACIÓN CON ECOGRAFÍA MAMARIA ACTUALIZADA Y CONTROL MAMOGRÁFICO ANUAL.